EDAD: 48 años
MOTIVO: Control
HISTORIA FAMILIAR: No
TRATAMIENTO HORMONAL: ACI
FUM: el mes pasado
NÚMERO DE HIJOS: 3

MAMOGRAFÍA DIGITALIZADA BILATERAL CRÁNEO-CAUDAL Y MEDIO LATERAL OBLÍCUAS
NO SE OBSERVAN ALTERACIONES CUTÁNEAS NI DEL PEZÓN.
LAS MAMAS ESTÁN COMPUESTAS POR SECTORES DISPERSOS DE DENSIDAD FIBROGLANDULAR (MAMAS TIPO B).
NO SE OBSERVAN CALCIFICACIONES SOSPECHOSAS.
SE VISUALIZAN CALCIFICACIONES VASCULARES INCIPIENTES EN AMBAS MAMAS.
IMAGEN NODULAR VISUALIZADO PARCIALMENTE, CON CARÁCTER GANGLIONAR, EN LA REGIÓN PECTOAXILAR IZQUIERDA.
SIN CAMBIOS SIGNIFICATIVOS CON RESPECTO A MAMOGRAFÍAS ANTERIORES.
ECOGRAFÍA MAMARIA PREVIA INFORMA ESTUDIO DENTRO DE LOS PARAÁMETROS NORMALES.
CONCLUSIÓN:
- CALCIFICACIONES CON CARACTERES BENIGNOS EN AMBAS MAMAS.
- BI-RADS 2 (Según la ACR).
RECOMENDACIONES:
- SE SUGIERE CORRELACIÓN CON ECOGRAFÍA MAMARIA ACTUALIZADA Y CONTROL MAMOGRÁFICO ANUAL.